Edad: 43 años
Motivo del estudio: Primer control mamográfico
Historia familiar: Tía(s)
Tratamiento hormonal: No
FUM: el mes pasado
Hijos: 2
MAMOGRAFÍA DIGITALIZADA BILATERAL CRÁNEO-CAUDAL Y MEDIO LATERAL OBLÍCUAS
NO SE OBSERVAN ALTERACIONES CUTÁNEAS NI DEL PEZÓN.
LAS MAMAS SE PRESENTAN HETEROGÉNEAMENTE DENSAS QUE PODRÍA OCULTAR ALGUNOS NÓDULOS PEQUEÑOS (MAMAS TIPO C).
NO SE OBSERVAN CALCIFICACIONES SOSPECHOSAS.
SE VISUALIZAN CALCIFICACIONES PUNTIFORMES AISLADAS EN AMBAS MAMAS.
IMÁGENES NODULARES CON CARACTERES GANGLIONARES EN AMBAS REGIONES PECTOAXILARES.
CONCLUSIÓN:
- MAMAS CON ÁREAS DENSAS.
- CALCIFICACIONES CON CARACTERES BENIGOS EN AMBAS MAMAS.
- BI-RADS 2 (Según la ACR).
RECOMENDACIONES:
- SE SUGIERE CORRELACIÓN CON ECOGRAFÍA MAMARIA DEBIDO AL PATRÓN MAMOGRÁFICO.